EDAD: 71 años
MOTIVO: Control
HISTORIA FAMILIAR: No
TERAPIA HORMONAL: No
ÚLTIMA MENSTRUACIÓN: hace 21 años
HIJOS: 2

MAMOGRAFÍA DIGITALIZADA BILATERAL CRÁNEO-CAUDAL Y MEDIO LATERAL OBLÍCUAS
No se observan alteraciones cutáneas ni del pezón.
Las mamas están compuestas por sectores dispersos de densidad fibroglandular (ACR tipo b).
En ambas mamas impresionan algunas áreas de asimetrías, de aspecto nodular, las cuales requerirán de evaluación complementaria.
Se evidencian calcificaciones vasculares en ambas mamas y una anular en la mama izquierda.
No se visualizan calcificaciones sospechosas de malignidad.
Imágenes nodulares con caracteres ganglionares en ambas regiones pectoaxilares, algunos parcialmente visualizados.
No se cuenta con estudios previos para informe comparativo.
CONCLUSIÓN Y VALORACIÓN:
- Asimetrías nodulares bilaterales.
- Calcificaciones con caracteres benignos en ambas mamas.
- BI-RADS ® 0 (según la ACR). Requerirá de estudio complementario.
RECOMENDACIONES:
- Se sugiere correlación con ecografía mamaria para posterior recategorización.